EDAD: 64 años
INDICACIÓN: Control
ANTECEDENTES FAMILIARES: No
TRATAMIENTO HORMONAL: No
FUM: hace 17 años
HIJOS: 2
MAMOGRAFÍA DIGITAL BILATERAL CRÁNEO-CAUDAL Y MEDIO LATERAL OBLÍCUAS
NO SE OBSERVAN ALTERACIONES CUTÁNEAS NI DEL MAMELÓN.-
LAS MAMAS ESTÁN COMPUESTAS POR TEJIDO ADIPOSO CASI EN SU TOTALIDAD (TIPO A).-
EN EL CSE, PLANO POSTERIOR DE AMBAS MAMAS, SE VISUALIZAN DOS IMÁGENES NODULARES OVALADAS, ISODENSAS, CIRCUNSCRIPTAS, LA DEL LADO DERECHO MIDE 4 MM Y LA DEL IZQUIERDO 6 MM DE DIÁMETRO MAYOR, CON CARACTERES DE GANGLIOS LINFÁTICOS INTRAMAMARIOS.-
NO SE OBSERVAN CALCIFICACIONES SOSPECHOSAS.-
SE EVIDENCIAN CALCIFICACIONES REDONDEADAS Y PUNTIFORMES AISLADAS EN AMBAS MAMAS Y UNA ANULAR EN LA MAMA IZQUIERDA.-
IMÁGENES NODULARES CON CARACTERES GAGNLIONARES EN AMBAS REGIONES PECTOAXILARES.-
SIN CAMBIOS SIGNIFICATIVOS CON RESPECTO A MAMOGRAFÍA ANTERIORES REALIZADAS EN EL 2017 Y 2018.-
CONCLUSIÓN:
- IMÁGENES NODULARES CON CARACTERES DE GLI EN AMBAS MAMAS.-
- CALCIFICACIONES CON CARACTERES BENIGNOS EN AMBAS MAMAS.-
- BI-RADS 2 (Según la ACR).
RECOMENDACIONES:
- SE SUGIERE CONTROLES HABITUALES.-